Edad: 40 años
Indicación: Control
Historia familiar: No
Terapia hormonal: No
FUM: este mes
Número de hijos: 0
MAMOGRAFÍA DIGITAL BILATERAL CRÁNEO-CAUDAL Y MEDIO LATERAL OBLÍCUAS
NO SE OBSERVAN ALTERACIONES CUTÁNEAS NI DEL MAMELÓN.
LAS MAMAS SON MUY DENSAS, LO QUE DISMINUYE LA SENSIBILIDAD MAMOGRÁFICA (TIPO D).
NO SE OBSERVAN CALCIFICACIONES SOSPECHOSAS.
IMÁGENES NODULARES CON CARACTERES GANGLIONARES EN LA REGIÓN PECTOAXILAR IZQUIERDA.
CONCLUSIÓN:
- MAMAS DENSAS.
- BI-RADS 1 (Según la ACR).
RECOMENDACIONES:
- SE SUGIERE ECOGRAFÍA MAMARIA DEBIDO AL PATRÓN MAMOGRÁFICO.